Edad: 64 años
Motivo del estudio: Primer control mamográfico
Antecedentes familiares: No
Terapia hormonal: No
Última menstruación: hace 14 años
Hijos: 6
MAMOGRAFÍA DIGITAL BILATERAL CRÁNEO-CAUDAL Y MEDIO LATERAL OBLÍCUAS
NO SE OBSERVAN ALTERACIONES CUTÁNEAS NI DEL MAMELÓN.
LAS MAMAS ESTÁN COMPUESTAS POR SECTORES DISPERSOS DE DENSIDAD FIBROGLANDULAR (TIPO B).
NO SE OBSERVAN CALCIFICACIONES SOSPECHOSAS.
SE VISUALIZAN CALCIFICACIONES VASCULARES INCIPIENTES Y PUNTIFORMES AISLADAS EN AMBAS MAMAS.
IMÁGENES NODULARES CON CARACTERES GANGLIONARES EN LA REGIÓN PECTOAXILAR DERECHA, ALGUNAS PARCIALMENTE VISUALIZADAS.
CONCLUSIÓN:
- CALCIFICACIONES CON CARACTERES BENIGNOS EN AMBAS MAMAS.
- BI-RADS 2 (Según la ACR).
RECOMENDACIONES:
- SE SUGIERE CONTROL ANUAL.